Edad: 65 años
Motivo: Control
Antecedentes familiares: Madre
Terapia hormonal: No
Última menstruación: hace 22 años
Hijos: 4
MAMOGRAFÍA DIGITALIZADA BILATERAL CRÁNEO-CAUDAL Y MEDIO LATERAL OBLÍCUAS
No se observan alteraciones cutáneas ni del pezón.
Las mamas están compuestas por sectores dispersos de densidad fibroglandular (ACR tipo b).
Se evidencian calcificaciones vasculares incipientes en ambas mamas.
No se visualizan calcificaciones sospechosas de malignidad.
Imágenes nodulares con caracteres ganglionares en ambas regiones pectoaxilares.
Sin cambios significativos con respecto a mamografía anterior.
CONCLUSIÓN Y VALORACIÓN:
- Calcificaciones con caracteres benignos en ambas mamas.
- BI-RADS ® 2 (según la ACR).
RECOMENDACIONES:
- Se sugiere control anual.